Edad: 34 años
Motivo: Primer control mamográfico
Antecedentes familiares: Abuela(s)
Terapia hormonal: ACO
Última menstruación: este mes
Número de hijos: 1
MAMOGRAFÍA DIGITAL BILATERAL CRÁNEO-CAUDAL Y MEDIO LATERAL OBLÍCUAS
NO SE OBSERVAN ALTERACIONES CUTÁNEAS NI DEL MAMELÓN.
LAS MAMAS SON MUY DENSAS, LO QUE DISMINUYE LA SENSIBILIDAD MAMOGRÁFICA (TIPO D).
EN AMBAS MAMAS IMPRESIONAN ALGUNAS OPACIDADES NODULARES OVALADAS, ISODENSAS Y DE MÁRGENES OSCURECIDOS DEBIDO A LA SUPERPOSICIÓN DE TEJIDO GLANDULAR MAMARIO, POR LO QUE REQUERIRÁN DE EVALUACIÓN ECOGRÁFICA COMPLEMENTARIA.
SE OBSERVAN CALCIFICACIONES PUNTIFORMES DIFUSAS EN AMBAS MAMAS.
IMÁGENES NODULARES CON CARACTERES GANGLIONARES EN AMBAS REGIONES PECTOAXILARES.
CONCLUSIÓN:
- MAMAS DENSAS.
- OPACIDADES NODULARES DE NATURALEZA A DETERMINAR EN AMBAS MAMAS.
- CALCIFICACIONES CON CARACTERES BENIGNOS EN AMBAS MAMAS.
- BI-RADS 0 (Según la ACR). Requerirá de estudio complementario.
RECOMENDACIONES:
- SE SUGIERE ECOGRAFÍA MAMARIA PARA POSTERIOR RECATEGORIZACIÓN.